Edad: 50 años
Motivo del estudio: Control
Antecedentes familiares: Sobrina
Tratamiento hormonal: No
FUM: hace 1 año
Hijos: 2
MAMOGRAFÍA DIGITALIZADA BILATERAL CRÁNEO-CAUDAL Y MEDIO LATERAL OBLÍCUAS
NO SE OBSERVAN ALTERACIONES CUTÁNEAS NI DEL PEZÓN.
LAS MAMAS SE PRESENTAN HETEROGÉNEAMENTE DENSAS QUE PODRÍA OCULTAR ALGUNOS NÓDULOS PEQUEÑOS (MAMAS TIPO C).
NO SE OBSERVAN CALCIFICACIONES SOSPECHOSAS.
SE VISUALIZAN CALCIFICACIONES REDONDEADAS AISLADAS EN AMBAS MAMAS.
IMÁGENES NODULARES CON CARACTERES GANGLIONARES EN AMBAS REGIONES PECTOAXILARES.
OBS: EN LA INCIDENCIAS DEL LADO IZQUIERDO SE EVIDENCIAN MÚLTIPLES IMÁGENES DENSAS LINEALES Y PUNTIFORMES, QUE CORRESPONDERÍAN A DEFECTOS ARTEFACTUALES.
CONCLUSIÓN:
- MAMAS CON ÁREAS DENSAS.
- CALCIFICACIONES CON CARACTERES BENIGNOS EN AMBAS MAMAS.
- BI-RADS 2 (Según la ACR).
RECOMENDACIONES:
- SE SUGIERE CORRELACIÓN CON ECOGRAFÍA MAMARIA DEBIDO AL PATRÓN MAMOGRÁFICO.